EDAD: 58 años
MOTIVO DEL ESTUDIO: Control
ANTECEDENTES FAMILIARES: No
TRATAMIENTO HORMONAL: No
ÚLTIMA MENSTRUACIÓN: hace 13 años
NÚMERO DE HIJOS: 2

MAMOGRAFÍA DIGITAL BILATERAL CRÁNEO-CAUDAL Y MEDIO LATERAL OBLÍCUAS
LAS MAMAS ESTÁN COMPUESTAS POR SECTORES DISPERSOS DE DENSIDAD FIBROGLANDULAR, OBSERVÁNDOSE MAYOR CONFLUENCIA ESTROMAL EN AMBAS REGIONES RETROAREOLARES (MAMAS TIPO B).
EN LA REGIÓN RETROAREOLAR, PLANO ANTERIOR DE LA MAMA DERECHA SE VISUALIZA UN ÁREA DE ASIMETRÍA FOCAL Y ENGROSAMIENTO CUTÁNEO PERIAREOLAR, LA CUAL REQUERIRÁ DE EVALUACIÓN COMPLEMENTARIA.
NO SE OBSERVAN  CALCIFICACIONES SOSPECHOSAS.
EN LA REGIÓN PECTOAXILAR DERECHA SE OBSERVA ESTROMA MAMARIO ESCASO, COMPATIBLE CON MAMA SUPERNUMERARIA TIPO IV (CLASIFICACIÓN DE KAJAVA).
IMÁGENES NODULARES CON CARACTERES GANGLIONARES EN AMBAS REGIONES PECTOAXILARES.
SIN CAMBIOS SIGNIFICATIVOS CON RESPECTO A MAMOGRAFÍA ANTERIOR DE FECHA 09-11-19.
CONCLUSIÓN:
- ÁREA DE DENSIDAD FOCAL ASIMÉTRICA EN MAMA DERECHA.
- IMAGEN COMPATIBLE CON MAMA AXILAR DERECHA.
- BI-RADS 0 (Según la ACR). Requerirá de estudio complementario.
RECOMENDACIONES:
- SE SUGIERE ECOGRAFÍA MAMARIA PARA POSTERIOR RECATEGORIZACIÓN.-